Edad: 42 años
Motivo del estudio: Primer control mamográfico
Antecedentes familiares: No
Tratamiento hormonal: No
Última menstruación: el mes pasado
Hijos: 0

MAMOGRAFÍA DIGITALIZADA BILATERAL CRÁNEO-CAUDAL Y MEDIO LATERAL OBLÍCUAS
No se observan alteraciones cutáneas ni del pezón.
Las mamas son muy densas, lo que disminuye la sensibilidad mamográfica y con patrón micronodular (ACR tipo d).
En ambas mamas impresionan algunas áreas de asimetrías, de aspecto nodular, las cuales requerirán de evaluación complementaria.
Se evidencian calcificaciones puntiformes difusas en ambas mamas.
No se visualizan calcificaciones sospechosas de malignidad.
Imágenes nodulares con caracteres ganglionares en ambas regiones pectoaxilares.
No se cuenta con estudios anteriores para informe comparativo.
CONCLUSIÓN Y VALORACIÓN:
- Mamas densas y con patrón micronodular.
- Asimetrías nodulares bilaterales.
- Calcificaciones con caracteres benignos en ambas mamas.
- BI-RADS ® 0 (según la ACR). Requerirá de estudio complementario.
RECOMENDACIONES:
- Se sugiere correlación con ecografía mamaria para posterior recategorización.